Edad: 44 años
Motivo del estudio: Control
Antecedentes familiares: No
Tratamiento hormonal: No
Última menstruación: este mes
Número de hijos: 0

MAMOGRAFÍA DIGITALIZADA BILATERAL CRÁNEO-CAUDAL Y MEDIO LATERAL OBLÍCUAS
Las mamas están compuestas por sectores dispersos de densidad fibroglandular, observándose mayor confluencia estromal en ambas regiones retroareolares (tipo b).
Impresiona retracción cutánea infra areolar derecha, con ligero engrosamiento cutáneo periareolar y distorsión de la arquitectura parenquimatosa retroareolar, a correlacionar con antecedente de la paciente.
En el CSE, plano posterior de la mama derecha, se visualiza una pequeña imagen nodular redondeada, isodensa, circunscrita, de 5 mm de diámetro, con caracteres de ganglio linfático intramamario.
No se observan calcificaciones sospechosas.
Se evidencian calcificaciones puntiformes aisladas en ambas mamas.
Las regiones pectoaxilares abarcadas se presentan libres.
Sin cambios significativos con respecto a mamografía anterior.
CONCLUSIÓN:
- Bi-rads 2 (según la ACR).
RECOMENDACIONES:
- Se sugiere correlación con ecografía mamaria y control mamográfico anual.